Edad: 44 años
Indicación: Primer control mamográfico
Historia familiar: No
Terapia hormonal: No
Última menstruación: este mes
Hijos: 7

MAMOGRAFÍA DIGITALIZADA BILATERAL CRÁNEO-CAUDAL Y MEDIO LATERAL OBLÍCUAS
No se observan alteraciones cutáneas ni del pezón.
Las mamas están compuestas por sectores dispersos de densidad fibroglandular (ACR tipo b).
No se logra apreciar nódulos, áreas de asimetrías ni distorsión del parénquima mamario.
No se observan calcificaciones sospechosas.
Las regiones pectoaxilares abarcadas se presentan libres.
CONCLUSIÓN:
- Mamografía dentro de los parámetros normales para la edad de la paciente.
- BI-RADS ® 1 (según la ACR).
RECOMENDACIONES:
- Se sugiere control anual.